Edad: 39 años
Motivo del estudio: Control
Antecedentes familiares: No
Terapia hormonal: No
FUM: el mes pasado
Número de hijos: 2
MAMOGRAFÍA DIGITALIZADA BILATERAL CRÁNEO-CAUDAL Y MEDIO LATERAL OBLÍCUAS
Las mamas se presentan heterogéneamente densas que podría ocultar algunos nódulos pequeños (mamas tipo c). En la mama derecha se visualiza engrosamiento cutáneo periareolar y mayor confluencia estromal en la región retroareolar.
No se observan calcificaciones sospechosas.
Imágenes nodulares con caracteres ganglionares en la región pectoaxilar derecha.
CONCLUSIÓN:
- Mamas con áreas densas.
- Bi-rads 1 (según la ACR).
RECOMENDACIONES:
- Se sugiere correlación con ecografía mamaria debido al patrón mamográfico y controles según criterio del médico tratante.